Edad: 66 años
Indicación: Control
Historia familiar: No
Tratamiento hormonal: No
FUM: hace 15 años
Hijos: 3
MAMOGRAFÍA DIGITALIZADA BILATERAL CRÁNEO-CAUDAL Y MEDIO LATERAL OBLÍCUAS
No se observan alteraciones cutáneas ni del pezón.
Las mamas están compuestas por sectores dispersos de densidad fibroglandular (ACR tipo b).
En la incidencia MLO, región superior, plano posterior de la mama derecha, se observa una imagen nodular ovalada, isodensa, circunscrita, de 5 mm de diámetro mayor, con caracteres de ganglio linfático intramamario.
Se evidencian calcificaciones vasculares incipientes en ambas mamas.
No se visualizan calcificaciones sospechosas de malignidad.
Imágenes nodulares con caracteres ganglionares, en ambas regiones pectoaxilares.
No se cuenta con estudios anteriores para informe comparativo.
CONCLUSIÓN Y VALORACIÓN:
- Imagen nodular con carácter de GLI en la mama derecha.
- Calcificaciones con caracteres benignos en ambas mamas.
- BI-RADS ® 2 (según la ACR).
RECOMENDACIONES:
- Se sugiere control anual.